EDAD: 47 años
MOTIVO: Primer control mamográfico
HISTORIA FAMILIAR: No
TERAPIA HORMONAL: No
ÚLTIMA MENSTRUACIÓN: el mes pasado
NÚMERO DE HIJOS: 3
MAMOGRAFÍA DIGITALIZADA BILATERAL CRÁNEO-CAUDAL Y MEDIO LATERAL OBLÍCUAS
No se observan alteraciones cutáneas ni del pezón.
Las mamas están compuestas por sectores dispersos de densidad fibroglandular (ACR tipo b).
No se visualizan calcificaciones sospechosas de malignidad.
Imágenes nodulares visualizados parcialmente, con caracteres ganglionares, en ambas regiones pectoaxilares.
Impresiona mama axilar izquierda.
No se cuenta con estudios anteriores para informe comparativo.
CONCLUSIÓN Y VALORACIÓN:
- Imagen sugerente de mama axilar izquierda.
- BI-RADS ® 1 (según la ACR).
RECOMENDACIONES:
- Se sugiere correlación con ecografía mamaria y control mamográfico anual.